Edad: 55 años
Motivo: Secreción sanguinolenta por el pezón izquierdo - Control
Historia familiar: No
Tratamiento hormonal: No
FUM: hace 4 meses
Número de hijos: 2

MAMOGRAFÍA DIGITAL BILATERAL CRÁNEO-CAUDAL Y MEDIO LATERAL OBLÍCUAS
NO SE OBSERVAN ALTERACIONES CUTÁNEAS NI DEL MAMELÓN.-
LAS MAMAS ESTÁN COMPUESTAS POR SECTORES DISPERSOS DE DENSIDAD FIBROGLANDULAR (MAMAS TIPO B).-
EN LA INCIDENCIA CC, REGIÓN RETROAREOLAR, PLANO ANTERIOR DE LA MAMA DERECHA, SE VISUALIZA UN ÁREA DE ASIMETRÍA, DE ASPECTO NODULAR, DE 10 MM, SUGERENTE DE ESTUDIO COMPLEMENTARIO.-
SE OBSERVAN CALCIFICACIONES PUNTIFORMES EN AMBAS MAMAS.-
IMÁGENES NODULARES CON CARACTERES GANGLIONARES EN AMBAS REGIONES PECTOAXILARES.-
CONCLUSIÓN:
- ÁREA DE DENSIDAD ASIMÉTRICA EN MAMA DERECHA.-
- CALCIFICACIONES EN AMBAS MAMAS.-
- BI-RADS 0 (Según la ACR).
RECOMENDACIONES:
- SE SUGIERE ECOGRAFÍA MAMARIA PARA POSTERIOR RECATEGORIZACIÓN.-